EDAD: 54 años
MOTIVO: Control
ANTECEDENTES FAMILIARES: No
TERAPIA HORMONAL: No
FUM: hace 7 años
NÚMERO DE HIJOS: 1
MAMOGRAFÍA DIGITAL BILATERAL CRÁNEO-CAUDAL Y MEDIO LATERAL OBLÍCUAS
NO SE OBSERVAN ALTERACIONES CUTÁNEAS NI DEL MAMELÓN.
LAS MAMAS SE PRESENTAN HETEROGÉNEAMENTE DENSAS QUE PODRÍA OCULTAR ALGUNOS NÓDULOS PEQUEÑOS (MAMAS TIPO C).
EN EL CSE, PLANO MEDIO DE LA MAMA IZQUIERDA, SE OBSERVA UN ÁREA DE ASIMETRÍA FOCAL, ESTABLE EN COMPARACIÓN CON MAMOGRAFÍA ANTERIOR DEL 26-11-19.
EN EL CSE, PLANO POSTERIOR DE LA MAMA DERECHA, SE OBSERVAN CALCIFICACIONES DE DISTRIBUCIÓN AGRUPADA, LAS CUALES REQUERIRÁN DE INCIDENCIAS MAGNIFICADAS.
SE EVIDENCIAN CALCIFICACIONES PUNTIFORMES AISLADAS EN AMBAS MAMAS.
IMÁGENES NODULARES CON CARACTERES GANGLIONARES EN AMBAS REGIONES PECTOAXILARES.
CONCLUSIÓN:
- MAMAS CON ÁREAS DENSAS.
- ÁREA ASIMETRIA FOCAL EN MAMA IZQUIERDA.
- CALCIFICACIONES AGRUPADAS EN MAMA DERECHA, YA VISUALIZADAS EN MAMOGRAFÍA ANTERIOR.
- BI-RADS 0 (Según la ACR). Requerirá de estudios complementarios.
RECOMENDACIONES:
- NO CONTAMOS CON ESTUDIOS COMPLEMENTARIOS POR LO QUE VOLVEMOS A SUGERIR LA REALIZACIÓN DE UNA ECOGRAFÍA MAMARIA E INCIDENCIAS CON MAGNIFICACIÓN DE LA MAMA DERECHA PARA MEJOR CARACTERIZACIÓN DE LAS CALCIFICACIONES Y POSTERIOR RECATEGORIZACIÓN.